Edad: 57 años
Indicación: Control
Historia familiar: No
Terapia hormonal: No
FUM: hace 14 años
Hijos: 2

MAMOGRAFÍA DIGITAL BILATERAL CRÁNEO-CAUDAL Y MEDIO LATERAL OBLÍCUAS
NO SE OBSERVAN ALTERACIONES CUTÁNEAS NI DEL MAMELÓN.
LAS MAMAS ESTÁN COMPUESTAS POR SECTORES DISPERSOS DE DENSIDAD FIBROGLANDULAR (MAMAS TIPO B).
EN EL CII, PLANO MEDIO DE LA MAMA DERECHA, SE VISUALIZA UNA IMAGEN NODULAR OVALADA, HIPERDENSA, CIRCUNSCRITA, DE 12 MM DE DIÁMETRO MAYOR, LA CUAL EN LA INCIDENCIA CC, IMPRESIONA ESTAR ASOCIADA A UN ÁREA DE ASIMETRÍA, Y REQUERIRÁ DE EVALUACIÓN ECOGRÁFICA COMPLEMENTARIA.
NO SE OBSERVAN CALCIFICACIONES SOSPECHOSAS.
SE EVIDENCIAN CALCIFICACIONES PUNTIFORMES AISLADAS EN AMBAS MAMAS.
IMÁGENES NODULARES CON CARACTERES GANGLIONARES, EN LA REGIÓN PECTOAXILAR IZQUIERDA.
CONCLUSIÓN:
- IMAGEN NODULAR DE NATURALEZA A DETERMINAR EN MAMA DERECHA.
- CALCIFICACIONES CON CARACTERES BENIGNOS EN AMBAS MAMAS.
- BI-RADS 0 (Según la ACR). Requerirá de estudio complementario.
RECOMENDACIONES:
- SE SUGIERE ECOGRAFÍA MAMARIA PARA POSTERIOR RECATEGORIZACIÓN.